Edad: 53 años
Indicación: Control
Historia familiar: No
Tratamiento hormonal: No
Última menstruación: hace 1 año
Número de hijos: 2

MAMOGRAFÍA DIGITAL BILATERAL CRÁNEO-CAUDAL Y MEDIO LATERAL OBLÍCUAS
NO SE OBSERVAN ALTERACIONES CUTÁNEAS NI DEL MAMELÓN.-
LAS MAMAS SE PRESENTAN HETEROGÉNEAMENTE DENSAS Y CON PATRÓN MICRONODULAR (MAMAS TIPO C).-
NO SE OBSERVAN  CALCIFICACIONES SOSPECHOSAS.-
SE EVIDENCIAN CALCIFICACIONES PUNTIFORMES AISLADAS EN AMBAS MAMAS Y UNA REDONDEADA EN LA MAMA IZQUIERDA.-
IMÁGENES NODULARES CON CARACTERES GANGLIONARES EN LA REGIÓN PECTOAXILAR DERECHA.-
CONCLUSIÓN:
- MAMAS CON ÁREAS DENSAS Y PATRÓN MICRONODULAR.-
- CALCIFICACIONES CON CARACTERES BENIGNOS EN AMBAS MAMAS.-
- BI-RADS 2 (Según la ACR).-
RECOMENDACIONES:
- SE SUGIERE CORRELACIÓN CON ECOGRAFÍA MAMARIA DEBIDO AL PATRÓN MAMOGRÁFICO.-